Edad: 69 años
Indicación: Control
Historia familiar: No
Tratamiento hormonal: No
FUM: hace 15 años
Hijos: 3

MAMOGRAFÍA DIGITAL BILATERAL CRÁNEO-CAUDAL Y MEDIO LATERAL OBLÍCUAS
NO SE OBSERVAN ALTERACIONES CUTÁNEAS NI DEL MAMELÓN.
LAS MAMAS SON MUY DENSAS, LO QUE DISMINUYE LA SENSIBILIDAD MAMOGRÁFICA (MAMAS TIPO D).
EN AMBAS MAMAS IMPRESIONAN ALGUNAS OPACIDADES NODULARES OVALADAS, ISODENSAS Y DE MÁRGENES OSCURECIDOS DEBIDO A LA SUPERPOSICIÓN DE TEJIDO GLANDULAR MAMARIO, POR LO QUE REQUERIRÁN DE EVALUACIÓN ECOGRÁFICA COMPLEMENTARIA.
NO SE OBSERVAN CALCIFICACIONES SOSPECHOSAS.
SE EVIDENCIAN CALCIFICACIONES VASCULARES Y PUNTIFORMES AISLADAS EN AMBAS MAMAS.
IMÁGENES NODULARES CON CARACTERES GANGLIONARES EN AMBAS REGIONES PECTOAXILARES.
CONCLUSIÓN:
- MAMAS DENSAS.
- OPACIDADES NODULARES DE NATURALEZA A DETERMINAR EN AMBAS MAMAS.
- CALCIFICACIONES CON CARACTERES BENIGNOS EN AMBAS MAMAS.
- BI-RADS 0 (Según la ACR). Requerirá de estudio complementario.
RECOMENDACIONES:
- SE SUGIERE ECOGRAFÍA MAMARIA PARA POSTERIOR RECATEGORIZACIÓN.